Edad: 63 años
Motivo: Cirugía por reducción mamaria y mama axilar bilateral
Historia familiar: No
Tratamiento hormonal: No
Última menstruación: hace 11 años
Hijos: 3

MAMOGRAFÍA DIGITALIZADA BILATERAL CRÁNEO-CAUDAL Y MEDIO LATERAL OBLÍCUAS
Las mamas están compuestas por sectores dispersos de densidad fibroglandular (ACR tipo b).
En ambas mamas impresionan algunas áreas de distorsión parenquimatosa, a correlacionar con antecedente quirúrgico de la paciente.
En la región retroareolar de la mama derecha, se observa una opacidad nodular ovalada, isodensa y de margen oscurecido, de 5 mm de diámetro mayor, ya delimitada en mamografía anterior y la cual no presenta cambios significativos.
Se evidencian calcificaciones redondeadas y puntiformes difusas en ambas mamas.
No se visualizan calcificaciones sospechosas de malignidad.
Imágenes nodulares con caracteres ganglionares en ambas regiones pectoaxilares.
CONCLUSIÓN Y VALORACIÓN:
- Áreas de distorsión parenquimatosa en ambas mamas, en probable relación a cambios postquirúrgicos.
- Opacidad nodular retroareolar derecha, de aspecto benigno.
- Calcificaciones con caracteres benignos en ambas mamas.
- BI-RADS ® 2 (según la ACR).
RECOMENDACIONES:
- Se sugiere correlación con ecografía mamaria y control mamográfico anual.